Edad: 42 años
Indicación: Primer control mamográfico
Historia familiar: No
Terapia hormonal: Antic
FUM: este mes
Número de hijos: 2
MAMOGRAFÍA DIGITALIZADA BILATERAL CRÁNEO-CAUDAL Y MEDIO LATERAL OBLÍCUAS
No se observan alteraciones cutáneas ni del pezón.
Las mamas se presentan heterogéneamente densas que podría ocultar algunos nódulos pequeños (ACR tipo c).
Se evidencian calcificaciones puntiformes aisladas en ambas mamas.
No se visualizan calcificaciones sospechosas de malignidad.
Imágenes nodulares con caracteres ganglionares en ambas regiones pectoaxilares.
No se cuenta con estudios previos para informe comparativo.
IMPRESIÓN DIAGNÓSTICA Y VALORACIÓN:
- Mamas con áreas densas.
- Calcificaciones con caracteres benignos en ambas mamas.
- BI-RADS ® 2 (según la ACR).
RECOMENDACIONES:
- Se sugiere correlación con ecografía mamaria debido al patrón mamográfico.